Edad: 71 años
Indicación: Control
Antecedentes familiares: Hermana(s)
Terapia hormonal: No
Última menstruación: hace 26 años
Hijos: 3
MAMOGRAFÍA DIGITAL BILATERAL CRÁNEO-CAUDAL Y MEDIO LATERAL OBLÍCUAS
NO SE OBSERVAN ALTERACIONES CUTÁNEAS NI DEL MAMELÓN.
LAS MAMAS ESTÁN COMPUESTAS POR SECTORES DISPERSOS DE DENSIDAD FIBROGLANDULAR (MAMAS TIPO B).
NO SE OBSERVAN CALCIFICACIONES SOSPECHOSAS.
SE VISUALIZAN CALCIFICACIONES PUNTIFORMES AISLADAS EN AMBAS MAMAS.-
EN REGIÓN PECTOAXILAR DERECHA, SE OBSERVA ESTROMA MAMARIO ESCASO, COMPATIBLE CON MAMA ECTÓPICA.
IMÁGENES NODULARES CON CARACTERES GANGLIONARES EN AMBAS REGIONES PECTOAXILARES.
SIN CAMBIOS SIGNIFICATIVOS CON RESPECTO A MAMOGRAFÍA ANTERIOR REALIZADA EN FECHA 22-02-19 EN ESTE MISMO SERVICIO.
CONCLUSIÓN:
- CALCIFICACIONES CON CARACTERES BENIGNOS EN AMBAS MAMAS.
- IMAGEN COMPATIBLE CON MAMA AXILAR DERECHA.
- BI-RADS 2 (Según la ACR).
RECOMENDACIONES:
- SE SUGIERE CONTROL MAMOGRÁFICO ANUAL.